Edad: 50 años
Motivo: Control
Historia familiar: No
Terapia hormonal: No
Última menstruación: hace 3 años
Número de hijos: 2
MAMOGRAFÍA DIGITALIZADA BILATERAL CRÁNEO-CAUDAL Y MEDIO LATERAL OBLÍCUAS
No se observan alteraciones cutáneas ni del pezón.
Las mamas están compuestas por sectores dispersos de densidad fibroglandular (ACR tipo b).
En la unión de cuadrantes superiores, plano posterior de la mama derecha, llama la atención opacidad nodular ovalada, isodensa y de márgenes oscurecidos, de 7 mm de diámetro mayor.
No se visualizan calcificaciones sospechosas de malignidad.
Se evidencian calcificaciones puntiformes aisladas en ambas mamas.
Imagen nodular visualizado parcialmente, con carácter ganglionar, en la región pectoaxilar derecha.
No se cuenta con estudios previos para informe comparativo.
CONCLUSIÓN:
- Opacidad nodular de naturaleza a determinar en la mama derecha.
- Calcificaciones con caracteres benignos en ambas mamas.
- BI-RADS ® 0 (según la ACR).
RECOMENDACIONES:
- Se sugiere ecografía mamaria para posterior recategorización.